Edad: 41 años
Motivo: Control
Historia familiar: No
Terapia hormonal: Antic
FUM: el mes pasado
Número de hijos: 2
MAMOGRAFÍA DIGITALIZADA BILATERAL CRÁNEO-CAUDAL Y MEDIO LATERAL OBLÍCUAS
No se observan alteraciones cutáneas ni del pezón.
Las mamas se presentan heterogéneamente densas que podrían ocultar algunos nódulos pequeños (mamas tipo c).
En ambas mamas se visualizan algunas opacidades nodulares ovaladas, isodensas y de márgenes oscurecidos, la de mejor delimitación y mayor tamaño se ubica en el CSE, plano posterior de la mama izquierda y mide 15 mm de diámetro mayor, descrita como área de asimetría de aspecto nodular en mamografía anterior.
No se observan calcificaciones sospechosas.
Se evidencian calcificaciones redondeadas aisladas en ambas mamas.
En ambas regiones pectoaxilares impresiona estroma mamario, compatible con mama supernumeraria Tipo IV (clasificación de Kajava).
Imágenes nodulares con caracteres ganglionares en ambas regiones pectoaxilares.
CONCLUSIÓN:
- Mamas con áreas densas.
- Opacidades nodulares de naturaleza a determinar en ambas mamas.
- Calcificaciones con caracteres benignos en ambas mamas.
- Imagen compatible con mama axilar bilateral.
- Bi-rads 0 (según la ACR). Requerirá de estudio complementario.
RECOMENDACIONES:
- Se sugiere ecografía mamaria para posterior recategorización.